Edad: 70 años
Motivo del estudio: Control
Antecedentes familiares: No
Tratamiento hormonal: No
FUM: hace 25 años
Hijos: 3

MAMOGRAFÍA DIGITAL BILATERAL CRÁNEO-CAUDAL Y MEDIO LATERAL OBLÍCUAS
NO SE OBSERVAN ALTERACIONES CUTÁNEAS NI DEL MAMELÓN.-
LAS MASMAS ESTÁN COMPUESTAS POR SECTORES DISPERSOS DE DENSIDAD FIBROGLANDULAR (MAMAS TIPO B).
NO SE OBSERVAN CALCIFICACIONES SOSPECHOSAS.-
SE EVIDENCIAN CALCIFICACIONES REDONDEADAS Y PUNTIFORMES AISLADAS EN AMBAS MAMAS.-
IMÁGENES NODULARES CON CARACTERES GANGLIONARES EN LA REGIÓN PECTOAXILAR IZQUIERDA.-
CONCLUSIÓN:
- CALCIFICACIONES CON CARACTERES BENIGNOS EN AMBAS MAMAS.-
- BI-RADS 2 (Según la ACR)-.
RECOMENDACIONES:
- SE SUGIERE CONTROL ANUAL.-